EDAD: 45 años
INDICACIÓN: Control
HISTORIA FAMILIAR: Tía(s)
TRATAMIENTO HORMONAL: No
ÚLTIMA MENSTRUACIÓN: este mes
NÚMERO DE HIJOS: 0

MAMOGRAFÍA DIGITALIZADA BILATERAL CRÁNEO-CAUDAL Y MEDIO LATERAL OBLÍCUAS
NO SE OBSERVAN ALTERACIONES CUTÁNEAS NI DEL PEZÓN.
LAS MAMAS SON MUY DENSAS, LO QUE DISMINUYE LA SENSIBILIDAD MAMOGRÁFICA (MAMAS TIPO D).
EN AMBAS MAMAS SE VISUALIZAN VARIAS IMÁGENES NODULARES OVALADAS, ISODENSAS, ALGUNAS CIRCUNSCRITAS Y OTRAS DE MÁRGENES OSCURECIDOS, QUE MIDEN ENTRE 4 Y 12 MM DE DIÁMETRO MAYOR.
NO SE OBSERVAN CALCIFICACIONES SOSPECHOSAS.
SE EVIDENCIAN CALCIFICACIONES PUNTIFORMES AISLADAS EN AMBAS MAMAS.
IMÁGENES NODULARES CON CARACTERES GANGLIONARES EN AMBAS REGIONES PECTOAXILARES.
CONCLUSIÓN:
- MAMAS DENSAS.
- IMÁGENES NODULARES DE NATURALEZA A DETERMINAR EN AMBAS MAMAS.
- CALCIFICACIONES CON CARACTERES BENIGNOS EN AMBAS MAMAS.
- BI-RADS 0 (Según la ACR). Requerirá de estudio complementario.
RECOMENDACIONES:
- SE SUGIERE ECOGRAFÍA MAMARIA PARA POSTERIOR RECATEGORIZACIÓN.